Edad: 62 años
Indicación: Control
Historia familiar: No
Tratamiento hormonal: No
Última menstruación: hace 25 años
Número de hijos: 2
MAMOGRAFÍA DIGITALIZADA BILATERAL CRÁNEO-CAUDAL Y MEDIO LATERAL OBLÍCUAS
No se observan alteraciones cutáneas ni del pezón.
Las mamas se presentan heterogéneamente densas que podría ocultar algunos nódulos pequeños (ACR tipo c).
En el CII, plano medio de la mama izquierda, se visualiza una imagen nodular ovalada, isodensa, circunscrita, de 10 mm de diámetro mayor, asociada a calcificaciones groseras, con caracteres de fibroadenoma involutivo calcificado.
Se evidencian calcificaciones aisladas, con caracteres de benignidad, en ambas mamas.
No se visualizan calcificaciones sospechosas de malignidad.
Las regiones pectoaxilares abarcadas se presentan libres.
En último informe de mamografía con el que contamos, ya se describe imagen nodular en mama izquierda, de mayor tamaño y sin calcificaciones, en comparación con estudio actual.
CONCLUSIÓN Y VALORACIÓN:
- Mamas con áreas densas.
- Imagen nodular con calcificaciones asociadas, de aspecto benigno, en mama izquierda.
- Calcificaciones con caracteres benignos en ambas mamas.
- BI-RADS ® 2 (según la ACR).
RECOMENDACIONES:
- Se sugiere correlación con ecografía mamaria y control mamográfico anual.